EDAD: 70 años
MOTIVO DEL ESTUDIO: Mastectomía izquierda por Cancer
ANTECEDENTES FAMILIARES: No
TERAPIA HORMONAL: No
ÚLTIMA MENSTRUACIÓN: hace 24 años
MAMOGRAFÍA DIGITAL DERECHA CRÁNEO-CAUDAL, MEDIO LATERAL OBLÍCUA Y LATERAL ESTRICTA
No se observan alteraciones cutáneas ni del pezón.
La mama se presenta heterogéneamente densa, lo que podría ocultar algunos nódulos pequeños (ACR tipo c).
No se visualizan calcificaciones sospechosas de malignidad.
Se evidencian calcificaciones vasculares incipientes y puntiformes aisladas.
Imágenes nodulares con caracteres ganglionares, en la región pectoaxilar.
Sin cambios significativos con respecto a mamografía anterior.
CONCLUSIÓN:
- Mama con áreas densas.
- Calcificaciones con caracteres benignos.
- BI-RADS ® 2 (según la ACR).
RECOMENDACIONES:
- Se sugiere correlación con ecografía mamaria debido al patrón mamográfico y control mamográfico anual.